Edad: 40 años
Motivo del estudio: Nódulos palpables en mama derecha, uno ya biopsiado
Historia familiar: Tía(s)
Tratamiento hormonal: ACI
Última menstruación: este mes
Hijos: 2
MAMOGRAFÍA DIGITALIZADA BILATERAL CRÁNEO-CAUDAL Y MEDIO LATERAL OBLÍCUAS
No se observan alteraciones cutáneas ni del pezón.
Las mamas son muy densas, lo que disminuye la sensibilidad mamográfica (ACR tipo d).
En ambas mamas impresionan varias opacidades nodulares, de difícil delimitación debido a la alta densidad mamaria, ya evidenciadas en mamografía anterior, y requerirán de evaluación ecográfica complementaria.
Se visualizan calcificaciones redondeadas difusas en ambas mamas.
Imágenes nodulares con caracteres ganglionares, en la región pectoaxilar derecha.
CONCLUSIÓN:
- Mamas densas.
- Opacidades nodulares en ambas mamas, las cuales, según última ecografía mamaria con la que contamos, corresponderían a quistes simples bilaterales y una formación nodular sólida en mama derecha, ya biopsiada (no contamos con resultado del mismo).
- Calcificaciones redondeadas difusas bilaterales.
- En confrontación mamográfica y ecográfica, corresponde a BI-RADS ® 0 (según la ACR).
RECOMENDACIONES:
- Se sugiere correlación con resultado de biopsia y con ecografía mamaria actualizada para posterior recategorización.